Edad: 59 años
Motivo: Control
Antecedentes familiares: No
Tratamiento hormonal: No
FUM: hace 9 años
Número de hijos: 3
MAMOGRAFÍA DIGITAL BILATERAL CRÁNEO-CAUDAL Y MEDIO LATERAL OBLÍCUAS
NO SE OBSERVAN ALTERACIONES CUTÁNEAS NI DEL MAMELÓN.-
LAS MAMAS SE PRESENTAN HETEROGÉNEAMENTE DENSAS QUE PODRÍA OCULTAR ALGUNOS NÓDULOS PEQUEÑOS (MAMAS TIPO C).-
EN EL CSE, PLANO MEDIO DE LA MAMA DERECHA, SE VISUALIZA UNA CALCIFICACIÓN GROSERA, EN “PALOMITA DE MAÍZ”, CON CARACTERES DE FIBROADENOMA CALCIFICADO.-
SEOBSERVAN CALCIFICACIONES VASCULARES INCIPIENTES Y PUNTIFORMES AISLADAS EN AMBAS MAMAS Y DOS REDONDEADAS, UNA EN CADA MAMA.-
LAS REGIONES PECTOAXILARES ABARCADAS SE PRESENTAN LIBRES.-
CONCLUSIÓN:
- MAMAS CON ÁREAS DENSAS.-
- IMAGEN COMPATIBLE CON FIBROADENOMA CALCIFICADO EN MAMA DERECHA.-
- CALCIFICACIONES CON CARACTERES BENIGNOS EN AMBAS MAMAS.-
- BI-RADS 2 (Según la ACR).-
RECOMENDACIONES:
- SE SUGIERE ECOGRAFÍA MAMARIA DEBIDO AL PATRÓN MAMOGRÁFICO.-